EDAD: 50 años
MOTIVO: Control
ANTECEDENTES FAMILIARES: Hermana(s)
TERAPIA HORMONAL: No
ÚLTIMA MENSTRUACIÓN: este mes
HIJOS: 2

MAMOGRAFÍA DIGITALIZADA BILATERAL CRÁNEO-CAUDAL Y MEDIO LATERAL OBLÍCUAS
No se observan alteraciones cutáneas ni del pezón.
Las mamas están compuestas por sectores dispersos de densidad fibroglandular (ACR tipo b).
No se logra apreciar nódulos, asimetrías ni distorsión de la arquitectura parenquimatosa.
No se visualizan calcificaciones sospechosas de malignidad.
Se evidencian calcificaciones puntiformes aisladas en ambas mamas.
Imágenes nodulares con caracteres ganglionares en ambas regiones pectoaxilares.
No se cuenta con estudios anteriores para informe comparativo.
CONCLUSIÓN Y VALORACIÓN:
- Calcificaciones con caracteres benignos en ambas mamas.
- BI-RADS ® 2 (según la ACR).
RECOMENDACIONES:
- Se sugiere control anual.